Edad: 47 años
Indicación: Control
Historia familiar: No
Tratamiento hormonal: No
Última menstruación: el mes pasado
Hijos: 0

MAMOGRAFÍA DIGITALIZADA BILATERAL CRÁNEO-CAUDAL Y MEDIO LATERAL OBLÍCUAS
No se observan alteraciones cutáneas ni del pezón.
Las mamas se presentan heterogéneamente densas que podría ocultar algunos nódulos pequeños (ACR tipo c).
No se visualizan calcificaciones sospechosas de malignidad.
Se evidencian calcificaciones cutáneas difusas en ambas mamas.
Imágenes nodulares visualizados parcialmente, con caracteres ganglionares, en ambas regiones pectoaxilares.
Sin cambios significativos con respecto a mamografía anterior.
CONCLUSIÓN Y VALORACIÓN:
- Mamas con áreas densas.
- Calcificaciones con caracteres benignos en ambas mamas.
Última ecografía mamaria con la que contamos informa formaciones quísticas simples en ambas mamas.
- BI-RADS ® 2 (según la ACR).
RECOMENDACIONES:
- Se sugiere correlación con ecografía mamaria actualizada y control mamográfico anual.